EDAD: 53 años
INDICACIÓN: Control
HISTORIA FAMILIAR: No
TERAPIA HORMONAL: No
ÚLTIMA MENSTRUACIÓN: hace más de 1 año
HIJOS: 3
MAMOGRAFÍA DIGITALIZADA BILATERAL CRÁNEO-CAUDAL Y MEDIO LATERAL OBLÍCUAS
No se observan alteraciones cutáneas ni del pezón.
Las mamas están compuestas por sectores dispersos de densidad fibroglandular (ACR tipo b).
No se logra apreciar nódulos, asimetrías ni distorsión de la arquitectura parenquimatosa.
Se evidencia una calcificación redondeada aislada en la mama izquierda.
No se visualizan calcificaciones sospechosas de malignidad.
Imágenes nodulares con caracteres ganglionares en ambas regiones pectoaxilares.
No se cuenta con estudios anteriores para informe comparativo.
CONCLUSIÓN Y VALORACIÓN:
- Calcificación con carácter benigno en la mama izquierda.
- BI-RADS ® 2 (según la ACR).
RECOMENDACIONES:
- Se sugiere correlación con ecografía mamaria y control mamográfico anual.